Edad: 50 años
Indicación: Control
Antecedentes familiares: No
Tratamiento hormonal: No
FUM: hace 8 meses
Hijos: 6
MAMOGRAFÍA DIGITALIZADA BILATERAL CRÁNEO-CAUDAL Y MEDIO LATERAL OBLÍCUAS
No se observan alteraciones cutáneas ni del pezón.
Las mamas se presentan heterogéneamente densas que podría ocultar algunos nódulos pequeños, observándose mayor confluencia estromal en ambas regiones retroareolares (ACR tipo c).
No se visualizan calcificaciones sospechosas de malignidad.
Se evidencian calcificaciones puntiformes aisladas en ambas mamas y una redondeada en la mama derecha.
Imagen nodular con carácter ganglionar en la región pectoaxilar izquierda.
No se cuenta con estudios previos para informe comparativo.
CONCLUSIÓN Y VALORACIÓN:
- Mamas con áreas densas.
- Calcificaciones con caracteres benignos en ambas mamas.
- BI-RADS ® 2 (según la ACR).
RECOMENDACIONES:
- Se sugiere correlación con ecografía mamaria debido al patrón mamográfico.